Edad: 37 años
Motivo del estudio: Control
Historia familiar: Tía(s)
Tratamiento hormonal: No
Última menstruación: el mes pasado
Hijos: 1

MAMOGRAFÍA DIGITAL BILATERAL CRÁNEO-CAUDAL Y MEDIO LATERAL OBLÍCUAS
NO SE OBSERVAN ALTERACIONES CUTÁNEAS NI DEL MAMELÓN.
LAS MAMAS SON MUY DENSAS, LO QUE DISMINUYE LA SENSIBILIDAD MAMOGRÁFICA (TIPO D).
NO SE OBSERVAN CALCIFICACIONES SOSPECHOSAS.
IMÁGENES NODULARES CON CARACTERES GANGLIONARES EN LA REGIÓN PECTOAXILAR DERECHA.
SIN CAMBIOS SIGNIFICATIVOS CON RESPECTO A MAMOGRAFÍA ANTERIOR REALIZADA EL 24-06-17.
CONCLUSIÓN:
- MAMAS DENSAS.
- BI-RADS 1 (Según la ACR).
RECOMENDACIONES:
- SE SUGIERE ECOGRAFÍA MAMARIA DEBIDO AL PATRÓN MAMOGRÁFICO Y CONTROLES SEGÚN CRITERIO DEL MÉDICO TRATANTE.